EDAD: 38 años
MOTIVO: Primer control mamográfico
HISTORIA FAMILIAR: No
TRATAMIENTO HORMONAL: No
FUM: este mes
NÚMERO DE HIJOS: 3
MAMOGRAFÍA DIGITALIZADA BILATERAL CRÁNEO-CAUDAL Y MEDIO LATERAL OBLÍCUAS
No se observan alteraciones cutáneas ni del pezón.
Las mamas son muy densas, lo que disminuye la sensibilidad mamográfica (ACR tipo d).
En ambas mamas impresionan algunas áreas de asimetrías, de aspecto nodular, las cuales requerirán de evaluación ecográfica complementaria.
Se evidencian calcificaciones puntiformes aisladas en ambas mamas.
No se visualizan calcificaciones sospechosas de malignidad.
Imágenes nodulares con caracteres ganglionares en ambas regiones pectoaxilares.
No se cuenta con estudios anteriores para informe comparativo.
CONCLUSIÓN Y VALORACIÓN:
- Mamas densas.
- Asimetrías nodulares bilaterales.
- Calcificaciones con caracteres benignos en ambas mamas.
- BI-RADS ® 0 (según la ACR). Requerirá de estudio complementario.
RECOMENDACIONES:
- Se sugiere ecografía mamaria para posterior recategorización.